Edad: 43 años
Motivo: Primer control mamográfico
Historia familiar: No
Tratamiento hormonal: No
FUM: este mes
Hijos: 2
MAMOGRAFÍA DIGITALIZADA BILATERAL CRÁNEO-CAUDAL Y MEDIO LATERAL OBLÍCUAS
No se observan alteraciones cutáneas ni del pezón.
Las mamas están compuestas por sectores dispersos de densidad fibroglandular (ACR tipo b).
En la incidencia CC, unión de cuadrantes, plano medio de la mama derecha, impresiona un área de asimetría, de aspecto nodular, la cual requerirá de evaluación complementaria.
No se visualizan calcificaciones sospechosas de malignidad.
Imagen nodular visualizado parcialmente, con carácter ganglionar, en la región pectoaxilar izquierda.
No se cuenta con estudios previos para informe comparativo.
CONCLUSIÓN:
- Asimetría nodular en mama derecha.
- BI-RADS ® 0 (según la ACR).
RECOMENDACIONES:
- Se sugiere correlación con ecografía mamaria para posterior recategorización.